EDAD: 59 años
MOTIVO DEL ESTUDIO: Control
ANTECEDENTES FAMILIARES: No
TERAPIA HORMONAL: No
FUM: hace 9 años
NÚMERO DE HIJOS: 1
MAMOGRAFÍA DIGITALIZADA BILATERAL CRÁNEO-CAUDAL Y MEDIO LATERAL OBLÍCUAS
No se observan alteraciones cutáneas ni del pezón.
Las mamas se presentan heterogéneamente densas que podrían ocultar algunos nódulos pequeños (mamas tipo c).
En la unión de cuadrantes internos, plano posterior de la mama derecha, se visualiza una imagen nodular ovalada, circunscrita, de 6 mm de diámetro mayor, asociada a calcificaciones groseras, compatible con fibroadenoma involutivo calcificado.
No se observan calcificaciones sospechosas.
Se evidencian calcificaciones puntiformes aisladas en ambas mamas.
Imágenes nodulares con caracteres ganglionares en ambas regiones pectoaxilares.
Observación: En ambas mamas se visualizan algunas imágenes densas puntiformes, las cuales corresponderían a defectos artefactuales.
CONCLUSIÓN:
- Mamas con áreas densas.
- Imagen compatible con fibroadenoma calcificado en mama derecha.
- Calcificaciones con caracteres benignos en ambas mamas.
- Bi-rads 2 (según la ACR).
RECOMENDACIONES:
- Se sugiere correlación con ecografía mamaria debido al patrón mamográfico y control mamográfico anual.